Edad: 51 años
Motivo del estudio: Mastopexia bilateral
Historia familiar: No
Tratamiento hormonal: No
Última menstruación: hace 9 años
Hijos: 4

MAMOGRAFÍA DIGITALIZADA BILATERAL CRÁNEO-CAUDAL Y MEDIO LATERAL OBLÍCUAS
LAS MAMAS SE PRESENTAN HETEROGÉNEAMENTE DENSAS QUE PODRÍA OCULTAR ALGUNOS NÓDULOS PEQUEÑOS (MAMAS TIPO C).
NO SE OBSERVAN CALCIFICACIONES SOSPECHOSAS.
SE VISUALIZAN CALCIFICACIONES REDONDEADAS AISLADAS EN AMBAS MAMAS.
IMÁGENES NODULARES CON CARACTERES GANGLIONARES EN AMBAS REGIONES PECTOAXILARES.
EN LA REGIÓN PERIAREOLAR DE LA MAMA DERECHA, SE VISUALIZA RETRACCIÓN CUTÁNEA, CON ÁREA DE DISTORSIÓN PARENQUIMATOSA, A CORRELACIONAR CON ANTECEDENTE DE LA PACIENTE.
CONCLUSIÓN:
- MAMAS CON ÁREAS DENSAS.
- CALCIFICACIONES CON CARACTERES BENIGNOS EN AMBAS MAMAS.
- BI-RADS 2 (Según la ACR).
RECOMENDACIONES:
- SE SUGIERE CORRELACIÓN CON ECOGRAFÍA MAMARIA DEBIDO AL PATRÓN MAMOGRÁFICO.